Edad: 45 años
Motivo: Control
Historia familiar: No
Tratamiento hormonal: No
Hijos: 0
MAMOGRAFÍA DIGITALIZADA BILATERAL CRÁNEO-CAUDAL Y MEDIO LATERAL OBLÍCUAS
No se observan alteraciones cutáneas ni del pezón.
Las mamas son muy densas, lo que disminuye la sensibilidad mamográfica, y con patrón micronodular (ACR tipo d).
Se evidencian calcificaciones puntiformes aisladas en ambas mamas.
No se observan calcificaciones sospechosas de malignidad.
Imagen nodular visualizado parcialmente, con carácter ganglionar, en la región pectoaxilar izquierda.
Sin cambios significativos con respecto a mamografía anterior.
IMPRESIÓN DIAGNÓSTICA Y VALORACIÓN:
- Mamas densas y con patrón micronodular.
- Calcificaciones con caracteres benignos en ambas mamas.
- BI-RADS ® 2 (según la ACR).
RECOMENDACIONES:
- Se sugiere correlación con ecografía mamaria debido al patrón mamográfico.